EDAD: 50 años
MOTIVO: Control
HISTORIA FAMILIAR: Hermana(s)
TRATAMIENTO HORMONAL: No
ÚLTIMA MENSTRUACIÓN: hace 3 meses
HIJOS: 8

MAMOGRAFÍA DIGITAL BILATERAL CRÁNEO-CAUDAL Y MEDIO LATERAL OBLÍCUAS
NO SE OBSERVAN ALTERACIONES CUTÁNEAS NI DEL MAMELÓN.-
LAS MAMAS SE PRESENTAN HETEROGÉNEAMENTE DENSAS QUE PODRÍA OCULTAR ALGUNOS NÓDULOS PEQUEÑOS (MAMAS TIPO C).-
EN LA UNIÓN DE CUADRANTES SUPERIORES, PLANO MEDIO DE LA MAMA IZQUIERDA, IMPRESIONA UNA IMAGEN NODULAR ISODENSA, OVALADA Y DE MÁRGENES OSCURECIDOS, DE 11 MM DE DIÁMETRO MAYOR, LA CUAL REQUERIRÁ DE EVALUACIÓN ECOGRÁFICA COMPLEMENTARIA.-
NO SE OBSERVAN  CALCIFICACIONES SOSPECHOSAS.-
IMÁGENES NODULARES CON CARACTERES GANGLIONARES EN AMBAS REGIONES PECTOAXILARES, ALGUNOS PARCIALMENTE VISUALIZADOS.-
CONCLUSIÓN:
- MAMAS CON ÁREAS DENSAS.-
- IMAGEN NODULAR DE NATURALEZA A DETERMINAR EN MAMA IZQUIERDA.-
- BI-RADS 0 (Según la ACR).-
RECOMENDACIONES:
- SE SUGIERE ECOGRAFÍA MAMARIA PARA POSTERIOR RECATEGORIZACIÓN.-